Edad: 66 años
Indicación: Control
Historia familiar: No
Tratamiento hormonal: T4
Última menstruación: hace 24 años
Hijos: 8

MAMOGRAFÍA DIGITALIZADA BILATERAL CRÁNEO-CAUDAL Y MEDIO LATERAL OBLÍCUAS
No se observan alteraciones cutáneas. Impresiona pezón umbilicado bilateral.
Las mamas están compuestas por sectores dispersos de densidad fibroglandular (ACR tipo b).
En el CSE, plano posterior de la mama derecha, impresiona una pequeña imagen nodular redondeada, isodensa, circunscrita, de 5 mm de diámetro, con caracteres de ganglio linfático intramamario.
No se visualizan calcificaciones sospechosas.
Se evidencian calcificaciones vasculares incipientes en ambas mamas.
Imágenes nodulares con caracteres ganglionares en ambas regiones pectoaxilares.
Sin cambios significativos con respecto a mamografía anterior.
CONCLUSIÓN:
- Imagen nodular con carácter de GLI en la mama derecha.
- Calcificaciones con caracteres benignos en ambas mamas.
- BI-RADS ® 2 (según la ACR).
RECOMENDACIONES:
- Se sugiere control anual.